Edad: 50 años
Motivo: Control
Antecedentes familiares: No
Terapia hormonal: No
Última menstruación: hace 7 años
Número de hijos: 3

MAMOGRAFÍA DIGITALIZADA BILATERAL CRÁNEO-CAUDAL Y MEDIO LATERAL OBLÍCUAS
No se observan alteraciones cutáneas ni del pezón.
Las mamas están compuestas por tejido adiposo casi en su totalidad, observándose restos de tejido glandular en ambas regiones retroareolares (ACR tipo a).
En la región retroareolar derecha, impresiona un área de asimetría focal, ya visualizada en mamografía anterior, y la cual podría corresponder a mayor superposición estromal.
No se evidencian calcificaciones sospechosas de malignidad.
Imágenes nodulares con caracteres ganglionares en ambas regiones pectoaxilares.
CONCLUSIÓN Y VALORACIÓN:
- Área de asimetría focal retroareolar derecha, estable.
- BI-RADS ® 2 (según la ACR).
RECOMENDACIONES:
- Se sugiere correlación con ecografía mamaria y control mamográfico anual.